EDAD: 38 años
MOTIVO DEL ESTUDIO: Reducción mamaria bilateral - Control
ANTECEDENTES FAMILIARES: Madre
TERAPIA HORMONAL: T4
FUM: este mes
NÚMERO DE HIJOS: 0

MAMOGRAFÍA DIGITAL BILATERAL CRÁNEO-CAUDAL Y MEDIO LATERAL OBLÍCUAS
LAS MAMAS SE PRESENTAN HETEROGÉNEAMENTE DENSAS QUE PODRÍA OCULTAR ALGUNOS NÓDULOS PEQUEÑOS (MAMAS TIPO C).
EN AMBAS MAMAS IMPRESIONAN ALGUNAS IMÁGENES NODULARES OVALADAS, ISODENSAS Y DE MÁRGENES OSCURECIDOS DEBIDO A LA SUPERPOSICIÓN DE TEJIDO GLANDULAR MAMARIO, POR LO QUE REQUERIRÁN DE EVALUACIÓN ECOGRÁFICA COMPLEMENTARIA.
NO SE OBSERVAN CALCIFICACIONES SOSPECHOSAS.
SE EVIDENCIAN CALCIFICACIONES PUNTIFORMES AISLADAS EN AMBAS MAMAS.
IMÁGENES NODULARES CON CARACTERES GANGLIONARES EN AMBAS REGIONES PECTOAXILARES.
CONCLUSIÓN:
- MAMAS CON ÁREAS DENSAS.
- OPACIDADES NODULARES DE NATURALEZA A DETERMINAR EN AMBAS MAMAS.
- CALCIFICACIONES CON CARACTERES BENIGNOS EN AMBAS MAMAS.
- BI-RADS 0 (Según la ACR). Requerirá de estudio complementario.
RECOMENDACIONES:
- SE SUGIERE CON ECOGRAFÍA MAMARIA PARA POSTERIOR RECATEGORIZACIÓN.